Edad: 43 años
Motivo: Prótesis mamaria
Antecedentes familiares: No
Terapia hormonal: No
Última menstruación: este mes
Número de hijos: 1

MAMOGRAFÍA DIGITALIZADA BILATERAL CRÁNEO-CAUDAL, MEDIO LATERAL OBLÍCUA Y TÉCNICA DE EKLUND EN INCIDENCIA CC
Mamas con prótesis de ubicación retroglandular.
Las mamas se presentan heterogéneamente densas, que podría ocultar algunos nódulos pequeños (ACR tipo c).
Los implantes se presentan íntegros, sin deformaciones ni desplazamientos.
Se evidencian calcificaciones puntiformes aisladas en ambas mamas.
No se observan calcificaciones sospechosas de malignidad.
Las regiones pectoaxilares abarcadas se presentan libres.
No se cuenta con estudios previos para informe comparativo.
CONCLUSIÓN Y VALORACIÓN:
- Mamas con prótesis.
- Mamas con áreas densas.
- Calcificaciones con caracteres benignos en ambas mamas.
- BI-RADS ® 2 (según la ACR).
RECOMENDACIONES:
- Sugerimos complementar el estudio con ecografía mamaria.